EDAD: 42 años
MOTIVO: Control
ANTECEDENTES FAMILIARES: Abuela(s)
TERAPIA HORMONAL: No
FUM: este mes
NÚMERO DE HIJOS: 2

MAMOGRAFÍA DIGITAL BILATERAL CRÁNEO-CAUDAL Y MEDIO LATERAL OBLÍCUAS
NO SE OBSERVAN ALTERACIONES CUTÁNEAS NI DEL MAMELÓN.
LAS MAMAS SE PRESENTAN HETEROGÉNEAMENTE DENSAS QUE PODRÍA OCULTAR ALGUNOS NÓDULOS PEQUEÑOS (MAMAS TIPO C).
EN AMBAS MAMAS IMPRESIONAN ALGUNAS OPACIDADES NODULARES OVALADAS, ISODENSAS Y DE MÁRGENES OSCURECIDOS, QUE MIDEN ENTRE 4 Y 6 MM DE DIÁMETRO MAYOR.
NO SE OBSERVAN CALCIFICACIONES SOSPECHOSAS.
EN AMBAS REGIONES PECTOAXILARES SE EVIDENCIA ESTROMA MAMARIO, COMPATIBLE CON MAMA SUPERNUMERARIA TIPO IV (CLASIFICACIÓN DE KAJAVA).
IMÁGENES NODULARES CON CARACTERES GANGLIONARES EN AMBAS REGIONES PECTOAXILARES.
CONCLUSIÓN:
- MAMAS CON ÁREAS DENSAS.
- OPACIDADES NODULARES DE NATURALEZA A DETERMINAR EN AMBAS MAMAS.
- IMAGEN SUGERENTE DE MAMA AXILAR BILATERAL.
- BI-RADS 0 (Según la ACR). Requerirá de estudio complementario.
RECOMENDACIONES:
- SE SUGIERE ECOGRAFÍA MAMARIA PARA POSTERIOR RECATEGORIZACIÓN.